Edad: 65 años
Motivo del estudio: Control
Historia familiar: No
Tratamiento hormonal: No
FUM: hace 13 años
Número de hijos: 1
MAMOGRAFÍA DIGITAL BILATERAL CRÁNEO-CAUDAL Y MEDIO LATERAL OBLÍCUAS
NO SE EVIDENCIAN ALTERACIONES CUTÁNEAS NI DEL MAMELÓN.
LAS MAMAS ESTÁN COMPUESTAS POR SECTORES DISPERSOS DE DENSIDAD FIBROGLANDULAR (MAMAS TIPO B).
EN LA INCIDENCIA MLO, REGIÓN SUPERIOR, PLANO PROFUNDO DE LA MAMA IZQUIERDA, SE VISUALIZA UN ÁREA DE ASIMETRÍA, YA VIUSALIZADA EN ESTUDIOS ANTERIORES Y LA CUAL PODRÍA CORRESPONDER A UNA SUPERPOSICIÓN ESTROMAL, YA QUE LA MISMA NO PRESENTA TRADUCCIÓN ECOGRÁFICA.
NO SE OBSERVAN CALCIFICACIONES SOSPECHOSAS.
SE EVIDENCIAN CALCIFICACIONES PUNTIFORMES AISLADAS EN AMBAS MAMAS.
LAS REGIONES PECTOAXILARES ABARCADAS SE PRESENTAN LIBRES.
SIN CAMBIOS SIGNIFICATIVOS CON RESPECTO A MAMOGRAFÍAS ANTERIORES REALIZADAS EN EL 2018, 2019, 2020 Y 2021 EN ESTE MISMO SERVICIO.
ECOGRAFÍA MAMARIA DEL 12-03-20 INFORMA ESTUDIO SIN ALTERACIONES.
CONCLUSIÓN:
- ÁREA DE ASIMÉTRÍA EN MAMA IZQUIERDA, SIN CAMBIOS CON RESPECTO A ESTUDIOS PREVIOS.
- CALCIFICACIONES CON CARACTERES BENIGNOS EN AMBAS MAMAS.
- BI-RADS 2 (Según la ACR).
RECOMENDACIONES:
- SUGERIMOS CONTROL MAMOGRÁFICO ANUAL.